Edad: 52 años
Motivo: Control
Antecedentes familiares: No
Tratamiento hormonal: No
FUM: hace 2 años
Hijos: 1

MAMOGRAFÍA DIGITALIZADA BILATERAL CRÁNEO-CAUDAL Y MEDIO LATERAL OBLÍCUAS
No se observan alteraciones cutáneas ni del pezón.
Las mamas se presentan heterogéneamente densas que podría ocultar algunos nódulos pequeños (ACR tipo c).
En ambas mamas impresionan algunas opacidades nodulares ovaladas, isodensas y de márgenes oscurecidos, que miden entre 4 y 7 mm de diámetro mayor, ya delimitadas en mamografía anterior.
No se visualizan calcificaciones sospechosas de malignidad.
Se evidencian calcificaciones puntiformes aisladas en ambas mamas.
Imágenes nodulares con caracteres ganglionares en la región pectoaxilar derecha.
CONCLUSIÓN Y VALORACIÓN:
- Mamas con áreas densas.
- Calcificaciones con caracteres benignos en ambas mamas.
- Opacidades nodulares en ambas mamas, las cuales, según ecografías mamarias previas, corresponderían a formaciones quísticas.
- BI-RADS ® 2 (según la ACR).
RECOMENDACIONES:
- Se sugiere correlación con ecografía mamaria actualizada y control mamográfico anual.